EDAD: 75 años
INDICACIÓN: Cirugía de mama izquierda hace 32 años
ANTECEDENTES FAMILIARES: No
TERAPIA HORMONAL: No
ÚLTIMA MENSTRUACIÓN: hace 30 años
NÚMERO DE HIJOS: 8
MAMOGRAFÍA DIGITALIZADA BILATERAL CRÁNEO-CAUDAL Y MEDIO LATERAL OBLÍCUAS
LAS MAMAS ESTÁN COMPUESTAS POR TEJIDO ADIPOSO CASI EN SU TOTALIDAD (MAMAS TIPO A).
SE OBSERVA RETRACCIÓN CUTÁNEA PERIAREOLAR IZUQIERDA, CON LIGERA DISTORSIÓN DE LA ARQUITECTURA PARENQUIMATOSA RETROAREOLAR, A CORRELACIONAR CON ANTECEDENTE QUIERÚRGICO DE LA PACIENTE.
NO SE OBSERVAN CALCIFICACIONES SOSPECHOSAS.
SE EVIDENCIAN CALCIFICACIONES VASCULARES INCIPIENTES EN AMBAS MAMAS.
LAS REGIONES PECTOAXILARES ABARCADAS SE PRESENTAN LIBRES.
CONCLUSIÓN:
- ÁREA DE DISTORSIÓN PARENQUIMATOSA EN MAMA IZQUIERDA, EN PROBABLE RELACIÓN A CAMBIOS POSQUIRÚRGICOS.
- CALCIFICACIONES CON CARACTERES BENIGNOS EN AMBAS MAMAS.
- BI-RADS 2 (Según la ACR).
RECOMENDACIONES:
- SE SUGIERE CONTROL MAMOGRÁFICO ANUAL.